Edad: 54 años
Motivo del estudio: Control
Antecedentes familiares: No
Tratamiento hormonal: T4
Última menstruación: hace 6 años
Número de hijos: 2
MAMOGRAFÍA DIGITAL BILATERAL CRÁNEO-CAUDAL Y MEDIO LATERAL OBLÍCUAS
NO SE OBSERVAN ALTERACIONES CUTÁNEAS NI DEL MAMELÓN.-
LAS MAMAS ESTÁN COMPUESTAS POR TEJIDO ADIPOSO CASI EN SU TOTALIDAD (MAMAS TIPO A).
NO SE OBSERVAN CALCIFICACIONES SOSPECHOSAS.
SE VISUALIZAN CALCIFICACIONES PUNTIFORMES AISLADAS EN AMBAS MAMAS Y UNA REDONDEADA EN LA MAMA IZQUIERDA.
IMÁGENES NODULARES CON CARACTERES GANGLIONARES EN AMBAS REGIONES PECTOAXILARES.
CONCLUSIÓN:
- CALCIFICACIONES CON CARACTERES BENIGNOS EN AMBAS MAMAS.
- BI-RADS 2 (Según la ACR).
RECOMENDACIONES:
- SE SUGIERE CONTROL ANUAL.